EDAD: 83 años
INDICACIÓN: Primer control mamográfico
ANTECEDENTES FAMILIARES: No
TERAPIA HORMONAL: No
ÚLTIMA MENSTRUACIÓN: hace 36 años
NÚMERO DE HIJOS: 4
MAMOGRAFÍA DIGITALIZADA BILATERAL CRÁNEO-CAUDAL Y MEDIO LATERAL OBLÍCUAS
No se observan alteraciones cutáneas ni del pezón.
Las mamas están compuestas por tejido adiposo casi en su totalidad (mamas tipo a).
No se observan calcificaciones sospechosas.
Se evidencian calcificaciones vasculares en ambas mamas.
Imágenes nodulares con caracteres ganglionares en ambas regiones pectoaxilares, de densidad aumentada y morfología alteradas y algunas de tamaño aumentados.
CONCLUSIÓN:
- Calcificaciones con caracteres benignos en ambas mamas.
- Adenopatía pectoaxilar bilateral de etiología a determinar.
- Bi-rads 2 (según la ACR).
RECOMENDACIONES:
- Se sugiere correlacionar este estudio con antecedentes clínicos de la paciente para descartar patología extramamaria.